Edad: 44 años
Motivo del estudio: Control
Historia familiar: No
Tratamiento hormonal: No
FUM: el mes pasado
Hijos: 2

MAMOGRAFÍA DIGITALIZADA BILATERAL CRÁNEO-CAUDAL Y MEDIO LATERAL OBLÍCUAS
No se observan alteraciones cutáneas ni del pezón.
Las mamas se presentan heterogéneamente densas que podría ocultar algunos nódulos pequeños (ACR tipo c).
Se evidencian calcificaciones puntiformes aisladas en ambas mamas.
No se visualizan calcificaciones sospechosas de malignidad.
Las regiones pectoaxilares abarcadas se presentan libres.
Sin cambios significativos con respecto a mamografía anterior.
CONCLUSIÓN Y VALORACIÓN:
- Mamas con áreas densas.
- Calcificaciones con caracteres benignos en ambas mamas.
- BI-RADS ® 2 (según la ACR).
RECOMENDACIONES:
- Se sugiere correlación con ecografía mamaria debido al patrón mamográfico y control mamográfico anual.